Edad: 47 años
Indicación: Control
Antecedentes familiares: No
Tratamiento hormonal: No
FUM: el mes pasado
Número de hijos: 3

MAMOGRAFÍA DIGITAL BILATERAL CRÁNEO-CAUDAL Y MEDIO LATERAL OBLÍCUAS
NO SE OBSERVAN ALTERACIONES CUTÁNEAS NI DEL MAMELÓN.
LAS MAMAS ESTÁN COMPUESTAS POR SECTORES DISPERSOS DE DENSIDAD FIBROGLANDULAR (MAMAS TIPO B).
NO SE OBSERVAN CALCIFICACIONES SOSPECHOSAS.
SE EVIDENCIAN CALCIFICACIONES PUNTIFORMES AISLADAS EN AMBAS MAMAS.
IMÁGENES NODULARES CON CARACTERES GANGLIONARES EN AMBAS REGIONES PECTOAXILARES.
EN ESTUDIO ACTUAL SE VISUALIZA UNA LIGERA DISMINUCIÓN DE LA DENSIDAD MAMARIA, EN REALCIÓN A MAMOGRAFÍA ANTERIOR REALIZADA EN FECHA 31-08-20 EN ESTE MISMO SERVICIO.
CONCLUSIÓN:
- CALCIFICACIONES CON CARACTERES BENIGNOS EN AMBAS MAMAS.
- BI-RADS 2 (Según la ACR).
RECOMENDACIONES:
- SE SUGIERE CORRELACIÓN CON ECOGRAFÍA MAMARIA Y CONTROL MAMOGRÁFICO ANUAL.